EDAD: 43 años
MOTIVO DEL ESTUDIO: Control
HISTORIA FAMILIAR: Tía(s)
TRATAMIENTO HORMONAL: No
ÚLTIMA MENSTRUACIÓN: este mes
HIJOS: 1

MAMOGRAFÍA DIGITAL BILATERAL CRÁNEO-CAUDAL Y MEDIO LATERAL OBLÍCUAS
NO SE OBSERVAN ALTERACIONES CUTÁNEAS NI DEL MAMELÓN.
LAS MAMAS ESTÁN COMPUESTAS POR TEJIDO ADIPOSO CASI EN SU TOTALIDAD (TIPO A).
EN EL CSE DE AMBAS MAMAS, SE VISUALIZAN DOS PEQUEÑAS IMÁGENES NODULARES OVALADAS, ISODENSAS, CIRCUNSCRIPTAS, LA DEL LADO DERECHO EN EL PLANO MEDIO, DE 3 MM Y LA DEL IZQUIERDO EN EL PLANO POSTERIOR, DE 4 MM DE DIÁMETRO MAYOR, CON CARACTERES DE GANGLIOS LINFÁTICOS INTRAMAMARIOS.
NO SE OBSERVAN CALCIFICACIONES SOSPECHOSAS.
SE EVIDENCIAN CALCIFICACIONES PUNTIFORMES AISLADAS EN AMBAS MAMAS.
IMAGEN NODULAR CON CARÁCTER GANGLIONAR EN LA REGIÓN PECTOAXILAR DERECHA.
SIN CAMBIOS SIGNIFICATIVOS CON RESPECTO A MAMAOGRAFÍAS ANTERIORES REALIZADA EN EL 2016, 2017 Y 2019.
CONCLUSIÓN:
- IMÁGENES NODULARES CON CARACTERES DE GLI EN AMBAS MAMAS.
- CALCIFICACIONES CON CARACTERES BENIGNOS EN AMBAS MAMAS.
-BI-RADS 2 (Según la ACR).
RECOMENDACIONES:
- SE SUGIERE CONTROLES HABITUALES.